Edad: 59 años
Motivo del estudio: Control
Historia familiar: No
Terapia hormonal: No
Última menstruación: hace 6 años
Número de hijos: 3

MAMOGRAFÍA DIGITALIZADA BILATERAL CRÁNEO-CAUDAL Y MEDIO LATERAL OBLÍCUAS
No se observan alteraciones cutáneas ni del pezón.
Las mamas están compuestas por sectores dispersos de densidad fibroglandular (ACR tipo b).
En ambas mamas impresionan algunas pequeñas opacidades nodulares ovaladas, isodensas y de márgenes oscurecidos, que miden en promedio 5 mm de diámetro mayor.
Se evidencian calcificaciones vasculares incipientes en ambas mamas.
No se visualizan calcificaciones sospechosas de malignidad.
Imágenes nodulares con caracteres ganglionares, en ambas regiones pectoaxilares.
No se cuenta con estudios previos para informe comparativo.
CONCLUSIÓN Y VALORACIÓN:
- Opacidades nodulares de naturaleza a determinar en ambas mamas.
- Calcificaciones con caracteres benignos en ambas mamas.
- BI-RADS ® 0 (según la ACR). Requerirá de estudio complementario.
RECOMENDACIONES:
- Se sugiere correlación con ecografía mamaria para posterior recategorización.